EDAD: 52 años
MOTIVO: Pérdida de líquido por ambos pezones - Control
HISTORIA FAMILIAR: No
TERAPIA HORMONAL: No
FUM: hace 4 años
NÚMERO DE HIJOS: 2

MAMOGRAFÍA DIGITAL BILATERAL CRÁNEO-CAUDAL Y MEDIO LATERAL OBLÍCUAS
NO SE OBSERVAN ALTERACIONES CUTÁNEAS NI DEL MAMELÓN.
LAS MAMAS ESTÁN COMPUESTAS POR TEJIDO ADIPOSO CASI EN SU TOTALIDAD (TIPO A).
NO SE OBSERVAN CALCIFICACIONES SOSPECHOSAS.
SE EVIDENCIAN CALCIFICACIONES AISLADAS CON CARACTERES DE BENIGNIDAD EN AMBAS MAMAS.
LAS REGIONES PECTOAXILARES ABARCADAS SE PRESENTAN LIBRES.
CONCLUSIÓN:
- CALCIFICACIONES CON CARACTERES BENIGNOS EN AMBAS MAMAS.
- BI-RADS 2 (Según la ACR).
RECOMENDACIONES:
- SE SUGIERE CORRELACIÓN CON ECOGRAFÍA MAMARIA DEBIDO AL ANTECEDENTE DE LA PACIENTE CONTROL MAMOGRÁFICO ANUAL.